Edad: 54 años
Motivo: Control
Antecedentes familiares: No
Tratamiento hormonal: No
Última menstruación: hace 5 años
Hijos: 3

MAMOGRAFÍA DIGITAL BILATERAL CRÁNEO-CAUDAL Y MEDIO LATERAL OBLÍCUAS
NO SE OBSERVAN ALTERACIONES CUTÁNEAS NI DEL MAMELÓN.
LAS MAMAS ESTÁN COMPUESTAS POR TEJIDO ADIPOSO CASI EN SU TOTALIDAD (TIPO A).
NO SE OBSERVAN CALCIFICACIONES SOSPECHOSAS.
IMÁGENES NODULARES CON CARACTERES GANGLIONARES DE ASPECTO HABITUAL, EN AMBAS REGIONES PECTOAXILARES.
CONCLUSIÓN:
- MAMOGRAFÍA DENTRO DE LOS PARÁMETROS NORMALES PARA LA EDAD DE LA PACIENTE.
- BI-RADS 1 (Según la ACR).
RECOMENDACIONES:
- SE SUGIERE CONTROL ANUAL.